Edad: 56 años
Indicación: Control
Antecedentes familiares: No
Tratamiento hormonal: No
FUM: hace 3 años
Número de hijos: 5
MAMOGRAFÍA DIGITALIZADA BILATERAL CRÁNEO-CAUDAL Y MEDIO LATERAL OBLÍCUAS
No se observan alteraciones cutáneas ni del pezón.
Las mamas están compuestas por sectores dispersos de densidad fibroglandular (mamas tipo b).
No se observan calcificaciones sospechosas.
Se visualizan calcificaciones vasculares en ambas mamas.
Pequeña imagen nodular con carácter ganglionar, en la región pectoaxilar derecha.
CONCLUSIÓN:
- Calcificaciones con caracteres benignos en ambas mamas.
Ecografía mamaria anterior informa imagen sugestiva de fibroadenoma en mama derecha. Bi-rads 2 (según la ACR).
RECOMENDACIONES:
- Se sugiere correlación con ecografía mamaria actualizada.